Edad: 43 años
Motivo: Control
Antecedentes familiares: Tía(s)
Terapia hormonal: No
Última menstruación: este mes
Hijos: 2

MAMOGRAFÍA DIGITALIZADA BILATERAL CRÁNEO-CAUDAL Y MEDIO LATERAL OBLÍCUAS
No se observan alteraciones cutáneas ni del pezón.
Las mamas se presentan heterogéneamente densas que podría ocultar algunos nódulos pequeños (ACR tipo c).
En ambas mamas se observan múltiples opacidades nodulares ovaladas, isodensas y de márgenes oscurecidos, que miden entre 4 y 12 mm de diámetro mayor, una de ellas, ubicada en la mama derecha, con calcificaciones asociadas.
Se evidencian calcificaciones redondeadas aisladas en ambas mamas.
No se visualizan calcificaciones sospechosas de malignidad.
Imagen nodular visualizado parcialmente, con carácter ganglionar, en la región pectoaxilar derecha.
No se cuenta con estudios previos para informe comparativo.
IMPRESIÓN DIAGNOSTICA Y VALORACIÓN:
- Mamas con áreas densas.
- Opacidades nodulares, de naturaleza a determinar, en ambas mamas.
- Calcificaciones con caracteres benignos en ambas mamas.
- BI-RADS ® 0 (según la ACR). Requerirá de estudio complementario.
RECOMENDACIONES:
- Se sugiere ecografía mamaria para posterior recategorización.